EDAD: 68 años
INDICACIÓN: Primer control mamográfico
ANTECEDENTES FAMILIARES: No
TERAPIA HORMONAL: No
ÚLTIMA MENSTRUACIÓN: hace 18 años
HIJOS: 4
MAMOGRAFÍA DIGITALIZADA BILATERAL CRÁNEO-CAUDAL Y MEDIO LATERAL OBLÍCUAS
No se observan alteraciones cutáneas ni del pezón.
Las mamas están compuestas por tejido adiposo casi en su totalidad (ACR tipo a).
En el CII, plano medio de la mama derecha, se visualiza una imagen nodular ovalada, isodensa, circunscrita, de 5 mm de diámetro mayor, con caracteres de ganglio linfático intramamario.
No se visualizan calcificaciones sospechosas de malignidad.
Se evidencian calcificaciones vasculares incipientes en ambas mamas.
Imágenes nodulares con caracteres ganglionares en ambas regiones pectoaxilares.
No se cuenta con estudios previos para informe comparativo.
IMPRESIÓN DIAGNÓSTICA Y VALORACIÓN:
- Imagen nodular con carácter de GLI en la mama derecha.
- Calcificaciones con caracteres benignos en ambas mamas.
- BI-RADS ® 2 (según la ACR).
RECOMENDACIONES:
- Se sugiere control mamográfico anual.